Edad: 54 años
Motivo: Control
Antecedentes familiares: No
Terapia hormonal: No
FUM: hace 2 años
Hijos: 3

MAMOGRAFÍA DIGITALIZADA BILATERAL CRÁNEO-CAUDAL Y MEDIO LATERAL OBLÍCUAS
No se observan alteraciones cutáneas ni del pezón.
Las mamas están compuestas por tejido adiposo casi en su totalidad (ACR tipo a).
No se observan calcificaciones sospechosas.
Imagen nodular con carácter ganglionar en la región pectoaxilar derecha.
Sin cambios significativos con respecto a mamografía anterior.
CONCLUSIÓN:
- Mamografía dentro de los parámetros normales para la edad de la paciente.
- BI-RADS ® 1 (según la ACR).
RECOMENDACIONES:
- Se sugiere control mamográfico anual.